Edad: 47 años
Indicación: Nódulo palpable en mama derecha
Historia familiar: No
Tratamiento hormonal: No
FUM: hace 1 año
Número de hijos: 8

MAMOGRAFÍA DIGITAL BILATERAL CRÁNEO-CAUDAL Y MEDIO LATERAL OBLÍCUAS
LAS MAMAS SE PRESENTAN HETEROGÉNEAMENTE DENSAS QUE PODRÍA OCULTAR ALGUNOS NÓDULOS PEQUEÑOS (MAMAS TIPO C).
EN LA UNIÓN DE CUADRANTES INFERIORES, PLANO MEDIO DE LA MAMA DERECHA, SE VISUALIZA UNA IMAGEN NODULAR HIPERDENSA, OVALADA Y DE MÁRGENES OSCURECIDOS, DE 47 MM DE DIÁMETRO MAYOR, LA CUAL REQUERIRÁ DE EVALUACIÓN COMPLEMENTARIA.
NO SE OBSERVAN CALCIFICACIONES SOSPECHOSAS.
SE EVIDENCIA UNA CALCIFICACIÓN REDONDEADA EN LA MAMA DERECHA.
IMÁGENES NODULARES CON CARACTERES GANGLIONARES EN AMBAS REGIONES PECTOAXILARES, LAS DEL LADO DERECHO, LLAMANDO LA ATENCIÓN DE ELLAS, DE DENSIDAD Y TAMAÑO AUMENTADOS Y DE MORFOLOGÍA ALTERADA.
CONCLUSIÓN:
- MAMAS CON ÁREAS DENSAS.
- ADENOPATÍA PECTOAXILAR DERECHA.
- IMAGEN NODULAR EN MAMA DERECHA, LA CUAL SEGÚN ECOGRAFÍA MAMARIA REALIZADA EN FECHA 12-01-22 CORRESPONDERÍA A MASA HETEROGÉNEA SOSPECHOSA. BI-RADS 4C (Según la ACR).
RECOMENDACIONES:
- SE SUGIERE CARACTERIZACIÓN HISTOLÓGICA.